Edad: 85 años
Indicación: Control
Historia familiar: No
Tratamiento hormonal: No
Última menstruación: hace 37 años
Número de hijos: 5

MAMOGRAFÍA DIGITALIZADA BILATERAL CRÁNEO-CAUDAL Y MEDIO LATERAL OBLÍCUAS
No se observan alteraciones cutáneas ni del pezón.
Las mamas están compuestas por tejido adiposo casi en su totalidad (ACR tipo a).
En la unión de cuadrantes internos, plano medio de la mama izquierda, se visualiza una imagen nodular ovalada, isodensa, microlobulada, de 10 mm de diámetro mayor (¿nevus?).
Se evidencian calcificaciones vasculares incipientes y puntiformes aisladas en ambas mamas y una redondeada en la mama derecha.
No se visualizan calcificaciones sospechosas de malignidad.
Las regiones pectoaxilares abarcadas se presentan libres.
Sin cambios significativos con respecto a mamografía anterior.
CONCLUSIÓN Y VALORACIÓN:
- Imagen nodular, de aspecto benigno, en mama izquierda.
- Calcificaciones con caracteres benignos en ambas mamas.
- BI-RADS ® 2 (según la ACR).
RECOMENDACIONES:
- Se sugiere controles según criterio del médico tratante.